Edad: 38 años
Motivo: Control
Historia familiar: Madre
Tratamiento hormonal: No
FUM: este mes
Hijos: 2

MAMOGRAFÍA DIGITAL BILATERAL CRÁNEO-CAUDAL, MEDIO LATERAL OBLÍCUAS E INCIDENCIA DEL VALLE
NO SE OBSERVAN ALTERACIONES CUTÁNEAS NI DEL MAMELÓN.
LAS MAMAS SE PRESENTAN HETEROGÉNEAMENTE DENSAS QUE PODRÍA OCULTAR ALGUNOS NÓDULOS PEQUEÑOS (MAMAS TIPO C).
NO SE OBSERVAN CALCIFICACIONES SOSPECHOSAS.
SE VISUALIZAN CALCIFICACIONES PUNTIFORMES AISLADAS EN AMBAS MAMAS.
IMÁGENES NODULARES VISUALIZADAS PARCIALMENTE, CON CARACTERES GANGLIONARES, EN AMBAS REGIONES PECTOAXILARES.
EN LA INCIDENCIA DEL SURCO INTERMAMARIO REALIZADA, SE VISUALIZA PARCIALMENTE UNA IMAGEN DE PARTES BLANDAS, POR LO QUE SUGERIMOS DESCARTAR UN PROCESO CUTÁNEO EN PRIMERA INSTANCIA.
SIN CAMBIOS SIGNIFICATIVOS CON RESPECTO A MAMOGRAFÍA ANTERIOR REALIZADA EL 30-09-21.
CONCLUSIÓN:
- BI-RADS 2 (Según la ACR).
RECOMENDACIONES:
- SE SUGIERE CORRELACIÓN CON ECOGRAFÍA MAMARIA.